Edad: 38 años
Motivo del estudio: Cirugía de mama izquierda por nódulo hace 4 años
Antecedentes familiares: Tía(s)
Tratamiento hormonal: No
Última menstruación: hace 4 años
Número de hijos: 2
MAMOGRAFÍA DIGITAL BILATERAL CRÁNEO-CAUDAL Y MEDIO LATERAL OBLÍCUAS
NO SE OBSERVAN ALTERACIONES CUTÁNEAS NI DEL MAMELÓN.
LAS MAMAS ESTÁN COMPUESTAS POR SECTORES DISPERSOS DE DENSIDAD FIBROGLANDULAR (MAMAS TIPO B).
NO SE OBSERVAN CALCIFICACIONES SOSPECHOSAS.
SE VISUALIZAN CALCIFICACIONES PUNTIFORMES AISLADAS EN AMBAS MAMAS.
IMÁGENES NODULARES CON CARACTERES GANGLIONARES, EN AMBAS REGIONES PECTOAXILARES.
CONCLUSIÓN:
- CALCIFICACIONES CON CARACTERES BENIGNOS EN AMBAS MAMAS.
- BI-RADS 2 (Según la ACR).
RECOMENDACIONES:
- SE SUGIERE CORRELACIÓN CON ECOGRAFÍA MAMARIA DEBIDO AL ANTECEDENTE DE LA PACIENTE Y CONTROLES SEGÚN CRITERIO DEL MÉDICO TRATANTE.